EDAD: 55 años
MOTIVO DEL ESTUDIO: Primer control mamográfico
ANTECEDENTES FAMILIARES: No
TERAPIA HORMONAL: No
ÚLTIMA MENSTRUACIÓN: hace 7 años
NÚMERO DE HIJOS: 3
MAMOGRAFÍA DIGITALIZADA BILATERAL CRÁNEO-CAUDAL Y MEDIO LATERAL OBLÍCUAS
No se observan alteraciones cutáneas ni del pezón.
Las mamas están compuestas por sectores dispersos de densidad fibroglandular (ACR tipo b).
Se evidencian calcificaciones vasculares incipientes en ambas mamas.
No se visualizan calcificaciones sospechosas de malignidad.
Imágenes nodulares con caracteres ganglionares, en ambas regiones pectoaxilares.
No se cuenta con estudios previos para informe comparativo.
IMPRESIÓN DIAGNÓSTICA Y VALORACIÓN:
- Calcificaciones con caracteres benignos en ambas mamas.
- BI-RADS ® 2 (según la ACR).
RECOMENDACIONES:
- Se sugiere control mamográfico anual.